Edad: 62 años
Motivo del estudio: Cirugía de mama derecha
Antecedentes familiares: No
Terapia hormonal: No
FUM: hace 9 años
Número de hijos: 3
MAMOGRAFÍA DIGITAL BILATERAL CRÁNEO-CAUDAL Y MEDIO LATERAL OBLÍCUAS
EN LA REGIÓN PERI E INFRA AREOLAR DERECHA SE OBERVA RETRACCIÓN CUTÁNEA, CON LIGERA ALTERACIÓN DE LA ARQUITECTURA PARENQUIMATOSA A ESE NIVEL, A CORRELACIONAR CON ANTECEDENTE QUIRÚRGICO.
LAS MAMAS ESTÁN COMPUESTAS POR SECTORES DISPERSOS DE DENSIDAD FIBROGLANDULAR (MAMAS TIPO B).
EN LA UNIÓN DE CUADRANTES SUPERIORES, PLANO MEDIO DE LA MAMA DERECHA, IMPRESIONA UNA OPACIDAD NODULAR OVALADA, ISODENSA Y DE MÁRGENES OSCURECIDOS, DE 8 MM DE DIÁMETRO MAYOR.
NO SE OBSERVAN CALCIFICACIONES SOSPECHOSAS.
SE EVIDENCIAN CALCIFICACIONES VASCULARES INCIPIENTES Y PUNTIFORMES AISLADAS EN AMBAS MAMAS.
IMÁGENES NODULARES CON CARACTERES GANGLIONARES, EN AMBAS REGIONES PECTOAXILARES.
EN ESTUDIO ACTUAL NO DELIMITAMOS QUISTE OLEOSO EN MAMA DERECHA, DESCRITO EN MAMOGRAFÍA ANTERIOR REALIZADA EN FECHA 07-12-20 EN ESTE MISMO SERVICIO.
CONCLUSIÓN:
- ÁREA DE DISTORSIÓN PARENQUIMATOSA EN MAMA DERECHA, EN PROBABLE RELACIÓN A CAMBIOS POS QUIRÚRGICOS.
- CALCIFICACIONES CON CARACTERES BENIGNOS EN AMBAS MAMAS.
- OPACIDAD NODULAR DE NATURALEZA A DETERMINAR EN MAMA DERECHA.
ECOGRAFÍA MAMARIA REALIZADA EN FECHA 03-03-20 INFORMA QUISTE MIXTO IRREGULAR EN MAMA DERECHA Y BIOPSIA REALIZADA EN FECHA  09-11-21 INFORMÓ TEJIDO FIBROCONECTIVO CON FOCOS DE CALCIFICACIÓN.
- BI-RADS 0 (Según la ACR).
RECOMENDACIONES:
- SE SUGIERE ECOGRAFÍA MAMARIA ACTUALIZADA Y CONTROLES SEGÚN CRITERIO DEL MÉDICO TRATANTE.